Edad: 44 años
Motivo del estudio: Control
Antecedentes familiares: Prima(s)
Tratamiento hormonal: No
Última menstruación: este mes
Número de hijos: 3

MAMOGRAFÍA DIGITALIZADA BILATERAL CRÁNEO-CAUDAL Y MEDIO LATERAL OBLÍCUAS
No se observan alteraciones cutáneas ni del pezón.
Las mamas son muy densas, lo que disminuye la sensibilidad mamográfica (ACR tipo d).
En ambas mamas impresionan áreas de asimetrías de aspecto nodular, las cuales requerirán de evaluación complementaria.
No se visualizan calcificaciones sospechosas de malignidad.
Se evidencian calcificaciones puntiformes aisladas en ambas mamas.
Imágenes nodulares con caracteres ganglionares, en ambas regiones pectoaxilares.
Sin cambios significativos con respecto a mamografía anterior.
CONCLUSIÓN Y VALORACIÓN:
- Mamas densas.
- Asimetrías nodulares en ambas mamas.
- Calcificaciones con caracteres benignos en ambas mamas.
- BI-RADS ® 0 (según la ACR).
RECOMENDACIONES:
- Se sugiere ecografía mamaria para posterior recategorización.